Edad: 51 años
Indicación: Control
Antecedentes familiares: No
Tratamiento hormonal: No
FUM: este mes
Hijos: 4

MAMOGRAFÍA DIGITAL BILATERAL CRÁNEO-CAUDAL Y MEDIO LATERAL OBLÍCUAS
NO SE OBSERVAN ALTERACIONES CUTÁNEAS NI DEL MAMELÓN.
LAS MAMAS SE PRESENTAN HETEROGÉNEAMENTE DENSAS QUE PODRÍA OCULTAR ALGUNOS NÓDULOS PEQUEÑOS (MAMAS TIPO C).
EN EL CSE, PLANO POSTERIOR DE LA MAMA DERECHA, SE VISUALIZA UNA PEQUEÑA IMAGEN NODULAR OVALADA, ISODENSA, CIRCUNSCRITA, DE 4 MM DE DIÁMETRO, CON CARACTERES DE GANGLIO LINFÁTICO INTRAMAMARIO.
NO SE OBSERVAN CALCIFICACIONES SOSPECHOSAS.
SE EVIDENCIAN CALCIFICACIONES VASCULARES INCIPIENTES EN AMBAS MAMAS.
LAS REGIONES PECTOAXILARES ABARCADAS SE PRESENTAN LIBRES.
CONCLUSIÓN:
- MAMAS CON ÁREAS DENSAS.
- IMAGEN NODULAR CON CARÁCTER DE GLI EN MAMA DERECHA.
- CALCIFICACIONES CON CARACTERES BENIGNOS EN AMBAS MAMAS.
- BI-RADS 2 (Según la ACR).
RECOMENDACIONES:
- SE SUGIERE CORRELACIÓN CON ECOGRAFÍA MAMARIA DEBIDO AL PATRÓN MAMOGRÁFICO.